EDAD: 72 años
MOTIVO: Mastalgia izquierda - Control
HISTORIA FAMILIAR: Hermana(s)
TRATAMIENTO HORMONAL: No
FUM: hace 12 años
HIJOS: 1

MAMOGRAFÍA DIGITAL BILATERAL CRÁNEO-CAUDAL Y MEDIO LATERAL OBLÍCUAS
NO SE OBSERVAN ALTERACIONES CUTÁNEAS NI DEL MAMELÓN.
LAS MAMAS ESTÁN COMPUESTAS POR SECTORES DISPERSOS DE DENSIDAD FIBROGLANDULAR, OBSERVÁNDOSE MAYOR CONFLUENCIA ESTROMAL EN AMBOS CUADRANTES SUPEROEXTERNOS (MAMAS TIPO B).
NO SE OBSERVAN CALCIFICACIONES SOSPECHOSAS.
SE VISUALIZAN CALCIFICACIONES VASCULARES INCIPIENTES, REDONDEADAS Y PUNTIFORMES AISLADAS EN AMBAS MAMAS.
IMÁGENES NODULARES CON CARACTERES GANGLIONARES EN AMBAS REGIONES PECTOAXILARES, LA DEL LADO IZQUIERDO PARCIALMENTE VISUALIZADA.
SIN CAMBIOS SIGNIFICATIVOS CON RESPECTO A MAMOGRAFÍA ANTERIOR REALIZADA EN FECHA 15-12-20 EN ESTE MISMO SERVICIO.
CONCLUSIÓN:
- CALCIFICACIONES CON CARACTERES BENIGNOS EN AMBAS MAMAS.
- BI-RADS 2 (Según la ACR).
RECOMENDACIONES:
- SE SUGIERE CORRELACIÓN CON ECOGRAFÍA MAMARIA Y CONTROL MAMOGRÁFICO ANUAL.